Edad: 38 años
Motivo: Primer control mamográfico
Antecedentes familiares: No
Tratamiento hormonal: ACO
Última menstruación: este mes
Hijos: 2
MAMOGRAFÍA DIGITAL BILATERAL CRÁNEO-CAUDAL Y MEDIO LATERAL OBLÍCUAS
NO SE OBSERVAN ALTERACIONES CUTÁNEAS NI DEL MAMELÓN.
LAS MAMAS SE PRESENTAN HETEROGÉNEAMENTE DENSAS QUE PODRÍA OCULTAR ALGUNOS NÓDULOS PEQUEÑOS (MAMAS TIPO C).
NO SE OBSERVAN CALCIFICACIONES SOSPECHOSAS.
SE VISUALIZAN CALCIFICACIONES PUNTIFORMES AISLADAS EN AMBAS MAMAS Y UNA REDONDEADA EN LA MAMA DERECHA.
LAS REGIONES PECTOAXILARES ABARCADAS SE PRESENTAN LIBRES.
ECOGRAFÍA MAMARIA REALIZADA EN FECHA 26-11-19 INFORMA ESTUDIO DENTRO DE LOS PARÁMETROS NORMALES.
CONCLUSIÓN:
- MAMAS CON ÁREAS DENSAS.
- CALCIFICACIONES CON CARACTERES BENIGNOS EN AMBAS MAMAS.
- BI-RADS 2 (Según la ACR).
RECOMENDACIONES:
- SE SUGIERE CORRELACIÓN CON ECOGRAFÍA MAMARIA ACTUALIZADA DEBIDO AL PATRÓN MAMOGRÁFICO Y CONTROL MAMOGRÁFICO SEGÚN CRITERIO DEL MÉDICO TRATANTE.